Edad: 56 años
Motivo del estudio: Control
Antecedentes familiares: No
Terapia hormonal: No
Última menstruación: hace 7 años
Hijos: 3

MAMOGRAFÍA DIGITAL BILATERAL CRÁNEO-CAUDAL Y MEDIO LATERAL OBLÍCUAS
LAS MAMAS SE PRESENTAN HETEROGÉNEAMENTE DENSAS QUE PODRÍA OCULTAR ALGUNOS NÓDULOS PEQUEÑOS (MAMAS TIPO C).
NO SE OBSERVAN CALCIFICACIONES SOSPECHOSAS.
SE VISUALIZAN CALCIFICACIONES VASCULARES INCIPIENTES Y PUNTIFORMES AISLADAS EN AMBAS MAMAS.
IMÁGENES NODULARES CON CARACTERES GANGLIONARES EN AMBAS REGIONES PECTOAXILARES.
SIN CAMBIOS SIGNIFICATIVOS CON RESPECTO A MAMOGRAFÍA ANTERIOR REALIZADA EL 04-02-19 EN ESTE MISMO SERVICIO.
CONCLUSIÓN:
- MAMAS CON ÁREAS DENSAS.
- CALCIFICACIONES CON CARACTERES BENIGNOS EN AMBAS MAMAS.
- BI-RADS 2 (Según la ACR).
RECOMENDACIONES:
- SE SUGIERE CORRELACIÓN CON ECOGRAFÍA MAMARIA DEBIDO AL PATRÓN MAMOGRÁFICO Y CONTROL MAMOGRÁFICO ANUAL.